Edad: 49 años
Motivo: Paciente refiere molestias en mama derecha – Control
Historia familiar: No
Terapia hormonal: No
FUM: este mes
Número de hijos: 2
MAMOGRAFÍA DIGITALIZADA BILATERAL CRÁNEO-CAUDAL Y MEDIO LATERAL OBLÍCUAS
No se observan alteraciones cutáneas ni del pezón.
Las mamas se presentan heterogéneamente densas que podría ocultar algunos nódulos pequeños (mamas tipo c).
Llama la atención, en la unión de cuadrantes externos, plano medio de la mama derecha, una imagen nodular ovalada, hiperdensa y de márgenes oscurecidos, de aproximadamente 15 mm de diámetro mayor, la cual fue descrita como área de asimetría, en mamografía anterior.
Se evidencian calcificaciones puntiformes aisladas en ambas mamas.
Imágenes nodulares con caracteres ganglionares en ambas regiones pectoaxilares, llamando la atención una de ellas, ubicada adyacente al pectoral del lado derecho, la cual impresiona de morfología alterada.
CONCLUSIÓN:
- Mamas con áreas densas.
- Imagen nodular de naturaleza a determinar en mama derecha.
- Calcificaciones con caracteres benignos en ambas mamas.
- BI-RADS ® 0 (según la ACR). Requerirá de estudio complementario.
RECOMENDACIONES:
- Se sugiere ecografía mamaria para posterior recategorización.